Edad: 54 años
Motivo del estudio: Primer control mamográfico
Antecedentes familiares: No
Tratamiento hormonal: No
FUM: hace 4 años
Número de hijos: 1

MAMOGRAFÍA DIGITALIZADA BILATERAL CRÁNEO-CAUDAL Y MEDIO LATERAL OBLÍCUAS
NO SE OBSERVAN ALTERACIONES CUTÁNEAS NI DEL PEZÓN.
LAS MAMAS ESTÁN COMPUESTAS POR SECTORES DISPERSOS DE DENSIDAD FIBROGLANDULAR (MAMAS TIPO B).
NO SE OBSERVAN CALCIFICACIONES SOSPECHOSAS.
SE VISUALIZAN CALCIFICACIONES REDONDEADAS AISLADAS EN AMBAS MAMAS.
IMÁGENES NODULARES CON CARACTERES GANGLIONARES, EN AMBAS REGIONES PECTOAXILARES.
CONCLUSIÓN:
- CALCIFICACIONES CON CARACTERES BENIGNOS EN AMBAS MAMAS.
- BI-RADS 2 (Según la ACR).
RECOMENDACIONES:
- SE SUGIERE CORRELACIÓN CON ECOGRAFÍA MAMARIA Y CONTROL MAMOGRÁFICO ANUAL.